Edad: 63 años
Indicación: Control
Historia familiar: Madre
Terapia hormonal: No
FUM: hace 21 años
Hijos: 3

MAMOGRAFÍA DIGITALIZADA BILATERAL CRÁNEO-CAUDAL Y MEDIO LATERAL OBLÍCUAS
No se observan alteraciones cutáneas ni del pezón.
Las mamas son muy densas, lo que disminuye la sensibilidad mamográfica (tipo d).
En ambas mamas impresionan algunas opacidades nodulares ovaladas, isodensas y de márgenes oscurecidos, que miden entre 3 y 7 mm de diámetro mayor.
Se visualizan calcificaciones vasculares y redondeadas en ambas mamas y una calcificación anular en la mama derecha.
Imágenes nodulares con caracteres ganglionares, en la región pectoaxilar derecha.
CONCLUSIÓN:
- Mamas densas.
- Opacidades nodulares de naturaleza a determinar en ambas mamas.
- Calcificaciones con caracteres benignos en ambas mamas.
- BI-RADS ® 0 (según la ACR). Requerirá de estudio complementario.
RECOMENDACIONES:
- Se sugiere ecografía mamaria para posterior recategorización.